EDAD: 54 años
INDICACIÓN: Control
HISTORIA FAMILIAR: No
TRATAMIENTO HORMONAL: No
FUM: hace 5 años
NÚMERO DE HIJOS: 2

MAMOGRAFÍA DIGITAL BILATERAL CRÁNEO-CAUDAL Y MEDIO LATERAL OBLÍCUAS
NO SE OBSERVAN ALTERACIONES CUTÁNEAS NI DEL MAMELÓN.
LAS MAMAS ESTÁN COMPUESTAS POR SECTORES DISPERSOS DE DENSIDAD FIBROGLANDULAR (MAMAS TIPO B).
NO SE OBSERVAN CALCIFICACIONES SOSPECHOSAS.
SE EVIDENCIAN CALCIFICACIONES VASCULARES INCIPIENTES EN AMBAS MAMAS Y UNA ANULAR EN LA MAMA IZQUIERDA.
IMÁGENES NODULARES CON CARACTERES GANGLIONARES EN AMBAS REGIONES PECTOAXILARES.
CONCLUSIÓN:
- CALCIFICACIONES CON CARACTERES BENIGNOS EN AMBAS MAMAS.-
- BI-RADS 2 (Según la ACR).-
RECOMENDACIONES:
- SE SUGIERE CONTROL ANUAL.